Edad: 20 años
Motivo: Mastalgia derecha – Primer control mamográfico
Antecedentes familiares: No
Tratamiento hormonal: No
FUM: este mes
Número de hijos: 0

MAMOGRAFÍA DIGITAL BILATERAL CRÁNEO-CAUDAL Y MEDIO LATERAL OBLÍCUAS
NO SE OBSERVAN ALTERACIONES CUTÁNEAS NI DEL MAMELÓN.
LAS MAMAS SON MUY DENSAS, LO QUE DISMINUYE LA SENSIBILIDAD MAMOGRÁFICA (MAMAS TIPO D).
NO SE OBSERVAN CALCIFICACIONES SOSPECHOSAS.
LAS REGIONES PECTOAXILARES ABARCADAS SE PRESENTAN LIBRES.
ECOGRAFÍA MAMARIA REALIZADA EN FECHA 23-12-20 INFORMA ESTUDIO DENTRO DE LOS PARÁMETROS NORMALES.
CONCLUSIÓN:
- MAMAS DENSAS.
- BI-RADS 1 (Según la ACR).
RECOMENDACIONES:
- SE SUGIERE CONTROLES SEGÚN CRITERIO DEL MÉDICO TRATANTE.